Edad: 71 años
Indicación: Control
Antecedentes familiares: Hermana(s)
Tratamiento hormonal: T4
Última menstruación: hace 25 años
Hijos: 3
MAMOGRAFÍA DIGITAL BILATERAL CRÁNEO-CAUDAL Y MEDIO LATERAL OBLÍCUAS
NO SE OBSERVAN ALTERACIONES CUTÁNEAS NI DEL MAMELÓN.-
LAS MAMAS SE PRESENTAN HETEROGÉNEAMENTE DENSAS EN AMBAS REGIONES RETROAREOLARES, QUE PODRÍA OCULTAR ALGUNOS NÓDULOS PEQUEÑOS, EL RESTO DE LAS DOS MAMAS SE COMPONE DE SECTORES DISPERSOS DE DENSIDAD FIBROGLANDULAR (MAMAS TIPO C).-
NO SE OBSERVAN CALCIFICACIONES SOSPECHOSAS.-
SE EVIDENCIAN CALCIFICACIONES VASCULARES Y PUNTIFORMES AISLADAS EN AMBAS MAMAS Y UNA GROSERA EN LA MAMA DERECHA.-
LAS REGIONES PECTOAXILARES ABARCADAS SE PRESENTAN LIBRES.-
SIN CAMBIOS SIGNIFICATIVOS CON RESPECTO A MAMOGRAFÍA ANTERIORES REALIZADAS EN EL 2017, 2018 Y 2019.-
CONCLUSIÓN:
- MAMAS CON ÁREAS DENSAS.-
- CALCIFICACIONES CON CARACTERES BENIGNOS EN AMBAS MAMAS.-
- BI-RADS 2 (Según la ACR).-
RECOMENDACIONES:
- SE SUGIERE ECOGRAFÍA MAMARIA DEBIDO AL PATRÓN MAMOGRÁFICO.